Edad: 70 años
Motivo: Tumoración en mama izquierda
Antecedentes familiares: Prima(s)
Tratamiento hormonal: No
FUM: hace 13 años
Número de hijos: 3

MAMOGRAFÍA DIGITALIZADA BILATERAL CRÁNEO-CAUDAL Y MEDIO LATERAL OBLÍCUAS
Las mamas están compuestas por tejido adiposo casi en su totalidad (ACR tipo a).
En la unión de cuadrantes superiores, plano medio de la mama izquierda, llama la atención una imagen nodular, irregular, hiperdensa y de márgenes espiculados, de aproximadamente 24 mm de diámetro, asociada a retracción cutánea y del parénquima adyacente.
Se evidencian calcificaciones puntiformes aisladas en ambas mamas.
Imágenes nodulares con caracteres ganglionares, en la región pectoaxilar izquierda.
No se cuenta con mamografía previa para informe comparativo.
IMPRESIÓN DIAGNÓSTICA Y VALORACIÓN:
- Imagen nodular de tipo estelar, sospechosa, en mama izquierda, en correlación con hallazgo ecográfico.
- BI-RADS ® 5 (según la ACR).
RECOMENDACIONES:
- Se sugiere caracterización histológica de la lesión.